Edad: 70 años
Indicación: Control
Antecedentes familiares: No
Terapia hormonal: No
FUM: hace 26 años
Hijos: 3

MAMOGRAFÍA DIGITALIZADA BILATERAL CRÁNEO-CAUDAL Y MEDIO LATERAL OBLÍCUAS
Las mamas están compuestas por sectores dispersos de densidad fibroglandular, observándose mayor confluencia estromal en ambas regiones retroareolares (ACR tipo b).
En la mama derecha, región periareolar, impresiona retracción cutánea y del pezón, con ligera distorsión de la arquitectura parenquimatosa retroareolar, a correlacionar con antecedente quirúrgico de la paciente.
No se visualizan calcificaciones sospechosas de malignidad.
Se evidencian calcificaciones vasculares incipientes en ambas mamas.
Imágenes nodulares con caracteres ganglionares en ambas regiones pectoaxilares, el del lado izquierdo parcialmente visualizado.
No se cuenta con estudios anteriores para informe comparativo.
CONCLUSIÓN Y VALORACIÓN:
- Área de distorsión parenquimatosa en mama derecha, en probable relación a cambios posquirúrgicos.
- Calcificaciones con caracteres benignos en ambas mamas.
- BI-RADS ® 2 (según la ACR).
RECOMENDACIONES:
- Se sugiere correlación con ecografía mamaria y control mamográfico anual.